Edad: 37 años
Indicación: Mamas con prótesis
Historia familiar: No
Tratamiento hormonal: No
FUM: este mes
Número de hijos: 1

MAMOGRAFÍA DIGITALIZADA BILATERAL CRÁNEO-CAUDAL Y MEDIO LATERAL OBLÍCUAS
Mamas con prótesis de ubicación retroglandular.
Las mamas son heterogéneamente densas, que podrían ocultar algunos nódulos pequeños (ACR tipo c).
Los implantes se presentan íntegros, sin deformaciones ni desplazamientos
No se evidencian calcificaciones sospechosas.
Imágenes nodulares con caracteres ganglionares en ambas regiones pectoaxilares.
No se cuenta con estudios anteriores para informe comparativo.
CONCLUSIÓN:
-   Mamas con prótesis.
-   Mamas con áreas densas.
-   Bi-rads 2 (según la ACR).
RECOMENDACIONES:
- Se sugiere correlación con ecografía mamaria y control mamográfico según criterio del médico tratante.